Edad: 42 años
Motivo: Control
Antecedentes familiares: Tía(s)
Terapia hormonal: No
FUM: este mes
Hijos: 3
MAMOGRAFÍA DIGITAL BILATERAL CRÁNEO-CAUDAL Y MEDIO LATERAL OBLÍCUAS
NO SE OBSERVAN ALTERACIONES CUTÁNEAS NI DEL MAMELÓN.
LAS MAMAS ESTÁN COMPUESTAS POR SECTORES DISPERSOS DE DENSIDAD FIBROGLANDULAR, OBSERVÁNDOSE MAYOR CONFLUENCIA ESTROMAL EN AMBAS REGIONES RETROAREOLARES Y CUADRANTES SUPEROEXTERNOS (MAMAS TIPO B).
NO SE OBSERVAN CALCIFICACIONES SOSPECHOSAS.
SE VISUALIZAN CALCIFICACIONES PUNTIFORMES AISLADAS EN AMBAS MAMAS.
IMÁGENES NODULARES CON CARACTERES GANGLIONARES EN AMBAS REGIONES PECTOAXILARES.
CONCLUSIÓN:
- CALCIFICACIONES CON CARACTERES BENIGNOS EN AMBAS MAMAS.
- BI-RADS 2 (Según la ACR).
RECOMENDACIONES:
- SE SUGIERE CORRELACIÓN CON ECOGRAFÍA MAMARIA Y CONTROLES HABITUALES.